Edad: 58 años
Motivo: Control
Historia familiar: No
Terapia hormonal: No
Última menstruación: hace 4 años
Número de hijos: 1

MAMOGRAFÍA DIGITALIZADA BILATERAL CRÁNEO-CAUDAL Y MEDIO LATERAL OBLÍCUAS
No se observan alteraciones cutáneas ni del pezón.
Las mamas están compuestas por sectores dispersos de densidad fibroglandular (ACR tipo b).
En el CSE, plano posterior de la mama izquierda, se visualiza una imagen nodular ovalada, isodensa, circunscripta, de 6 mm de diámetro mayor, ya delimitada en mamografía anterior, con caracteres de ganglio linfático intramamario.
Se evidencian calcificaciones vasculares incipientes y puntiformes aisladas en ambas mamas.
No se observan calcificaciones sospechosas de malignidad.
Imágenes nodulares con caracteres ganglionares, en ambas regiones pectoaxilares.
Ecografía mamaria con la que contamos informa linfonodo intramamario izquierdo.
CONCLUSIÓN Y VALORACIÓN:
- Imagen nodular con carácter de GLI en mama izquierda, en correlación con hallazgo ecográfico.
- Calcificaciones con caracteres benignos en ambas mamas.
- BI-RADS ® 2 (según la ACR).
RECOMENDACIONES:
- Se sugiere control anual.